EDAD: 70 años
MOTIVO: Control
ANTECEDENTES FAMILIARES: No
TERAPIA HORMONAL: No
FUM: hace 19 años
HIJOS: 0
MAMOGRAFÍA DIGITAL BILATERAL CRÁNEO-CAUDAL Y MEDIO LATERAL OBLÍCUAS
NO SE OBSERVAN ALTERACIONES CUTÁNEAS NI DEL MAMELÓN.
LAS MAMAS ESTÁN COMPUESTAS POR SECTORES DISPERSOS DE DENSIDAD FIBROGLANDULAR, OBSERVÁNDOSE MAYOR CONFLUENCIA ESTROMAL EN AMBAS REGIONES RETROAREOLARES (MAMAS TIPO B).
NO SE OBSERVAN CALCIFICACIONES SOSPECHOSAS.
SE VISUALIZAN CALCIFICACIONES PUNTIFORMES AISLADAS EN AMBAS MAMAS.-
IMÁGENES NODULARES CON CARACTERES GANGLIONARES EN AMBAS REGIONES PECTOAXILARES, LOS DEL LADO IZQUIERDO PARCIALMENTE VISUALIZADOS.
OBS: PACIENTE PORTADORA DE CATÉTER DE DIÁLISIS, OBSERVADA A NIVEL DE LA MAMA DERECHA.
CONCLUSIÓN:
- CALCIFICACIONES CON CARACTERES BENIGNOS EN AMBAS MAMAS.
- BI-RADS 2 (Según la ACR).
RECOMENDACIONES:
- SE SUGIERE CORRELACIÓN CON ECOGRAFÍA MAMARIA Y CONTROL ANUAL.